Edad: 52 años
Motivo: Control
Antecedentes familiares: No
Tratamiento hormonal: No
FUM: hace 4 años
Número de hijos: 1
MAMOGRAFÍA DIGITALIZADA BILATERAL CRÁNEO-CAUDAL Y MEDIO LATERAL OBLÍCUAS
No se observan alteraciones cutáneas ni del pezón.
Las mamas están compuestas por sectores dispersos de densidad fibroglandular (ACR tipo b).
No se logra apreciar nódulos, asimetrías ni distorsión de la arquitectura parenquimatosa.
No se visualizan calcificaciones sospechosas de malignidad.
Se evidencian calcificaciones vasculares incipientes en la mama izquierda y calcificaciones puntiformes aisladas en ambas mamas.
Imagen nodular visualizado parcialmente, con carácter ganglionar, en la región pectoaxilar derecha.
No se cuenta con estudios anteriores para informe comparativo.
CONCLUSIÓN Y VALORACIÓN:
- Calcificaciones con caracteres benignos en ambas mamas.
- BI-RADS ® 2 (según la ACR).
RECOMENDACIONES:
- Se sugiere control mamográfico anual.